Edad: 49 años
Indicación: Control
Antecedentes familiares: No
Tratamiento hormonal: No
Última menstruación: hace 1 año
Hijos: 1
MAMOGRAFÍA DIGITALIZADA BILATERAL CRÁNEO-CAUDAL Y MEDIO LATERAL OBLÍCUAS
No se observan alteraciones cutáneas ni del pezón.
Las mamas se presentan heterogéneamente densas que podrían ocultar algunos nódulos pequeños (ACR tipo c).
En la mama derecha impresionan algunas opacidades nodulares ovaladas, isodensas y de márgenes oscurecidos, que miden entre 3 y 6 mm de diámetro mayor.
No se visualizan calcificaciones sospechosas de malignidad.
Se evidencian calcificaciones puntiformes aisladas en ambas mamas.
Imágenes nodulares con caracteres ganglionares en ambas regiones pectoaxilares.
CONCLUSIÓN:
- Mamas con áreas densas.
- Opacidades nodulares en mama derecha.
- Calcificaciones con caracteres benignos en ambas mamas.
- Ecografía mamaria anterior informa quiste simple en mama derecha.
- BI-RADS ® 2 (según la ACR).
RECOMENDACIONES:
- Se sugiere correlación con ecografía mamaria actualizada y control mamográfico anual.